Edad: 55 años
Motivo del estudio: Mastalgia derecha
Historia familiar: No
Tratamiento hormonal: No
Última menstruación: hace 7 años
Hijos: 3

MAMOGRAFÍA DIGITALIZADA BILATERAL CRÁNEO-CAUDAL Y MEDIO LATERAL OBLÍCUAS
No se observan alteraciones cutáneas ni del pezón.
Las mamas se presentan heterogéneamente densas que podría ocultar algunos nódulos pequeños (ACR tipo c).
No se visualizan calcificaciones sospechosas.
Se evidencian calcificaciones redondeadas aisladas en ambas mamas.
En ambas regiones pectoaxilares, y más acentuado del lado derecho, impresiona estroma mamario, compatible con mama supernumeraria Tipo IV (clasificación de Kajava).
Imágenes nodulares con caracteres ganglionares en ambas regiones pectoaxilares.
CONCLUSIÓN:
- Mamas con áreas densas.
- Calcificaciones con caracteres benignos en ambas mamas.
- Imagen sugerente de mama axilar bilateral.
- BI-RADS ® 2 (según la ACR).
RECOMENDACIONES:
- Se sugiere correlación con ecografía mamaria debido al patrón mamográfico.